Edad: 62 años
Indicación: Control
Antecedentes familiares: No
Tratamiento hormonal: No
Última menstruación: hace 15 años
Hijos: 3

MAMOGRAFÍA DIGITALIZADA BILATERAL CRÁNEO-CAUDAL Y MEDIO LATERAL OBLÍCUAS
NO SE OBSERVAN ALTERACIONES CUTÁNEAS. IMPRESIONA PEZÓN UMBILICADO BILATERAL.
LAS MAMAS ESTÁN COMPUESTAS POR SECTORES DISPERSOS DE DENSIDAD FIBROGLANDULAR (MAMAS TIPO B).
NO SE OBSERVAN CALCIFICACIONES SOSPECHOSAS.
SE VISUALIZAN CALCIFICACIONES VASCULARES INCIPIENTES EN AMBAS MAMAS.
LAS REGIONES PECTOAXILARES ABARCADAS SE PRESENTAN LIBRES.
EN ESTUDIO ACTUAL IMPRESIONA UNA LIGERA DISMINUCIÓN DE LA DENSIDAD MAMARIA, EN RELACIÓN A MAMOGRAFÍAS ANTERIORES REALIZADAS EN EL 2018 Y 2020.
CONCLUSIÓN:
- CALCIFICACIONES CON CARACTERES BENIGNOS EN AMBAS MAMAS.
- BI-RADS 2 (Según la ACR).
RECOMENDACIONES:
- SE SUGIERE CORRELACIÓN CON ECOGRAFÍA MAMARIA Y CONTROL MAMOGRÁFICO ANUAL.